Edad: 40 años
Indicación: Control
Antecedentes familiares: No
Terapia hormonal: No
Última menstruación: hace 13 años
Hijos: 2
MAMOGRAFÍA DIGITALIZADA BILATERAL CRÁNEO-CAUDAL Y MEDIO LATERAL OBLÍCUAS
No se observan alteraciones cutáneas ni del pezón.
Las mamas se presentan heterogéneamente densas que podría ocultar algunos nódulos pequeños (ACR tipo c).
En ambas mamas impresionan algunas áreas de asimetrías, de aspecto nodular, las cuales requerirán de evaluación ecográfica complementaria.
Se evidencian calcificaciones puntiformes aisladas en ambas mamas.
No se visualizan calcificaciones sospechosas de malignidad.
Las regiones pectoaxilares abarcadas se presentan libres.
No se cuenta con estudios previos para informe comparativo.
IMPRESIÓN DIAGNOSTICA Y VALORACIÓN:
- Mamas con áreas densas.
- Asimetrías nodulares bilaterales.
- Calcificaciones con caracteres benignos en ambas mamas.
- BI-RADS ® 0 (según la ACR). Requerirá de estudio complementario.
RECOMENDACIONES:
- Se sugiere correlación con ecografía mamaria para posterior recategorización.